Edad: 45 años
Motivo: Primer control
Antecedentes familiares: No
Tratamiento hormonal: No
FUM: este mes
Hijos: 2
MAMOGRAFÍA DIGITAL BILATERAL CRÁNEO-CAUDAL Y MEDIO LATERAL OBLÍCUAS
NO SE OBSERVAN ALTERACIONES CUTÁNEAS NI DEL MAMELÓN.-
LAS MAMAS ESTÁN COMPUESTAS POR SECTORES DISPERSOS DE DENSIDAD FIBROGLANDULAR (MAMAS TIPO B).-
EN EL CSE, PLANO ANTERIOR DE LA MAMA DERECHA, SE VISUALIZA UNA IMAGEN NODULAR OVALADA, ISODENSA, CIRCUNSCRITA, DE 14 MM DE DIÁMETRO MAYOR, LA CUAL REQUERIRÁ DE EVALUACIÓN ECOGRÁFICA COMPLEMENTARIA.-
NO SE OBSERVAN CALCIFICACIONES SOSPECHOSAS.-
SE EVIDENCIAN CALCIFICACIONES PUNTIFORMES AISLADAS EN AMBAS MAMAS.
IMÁGENES NODULARES VISUALIZADAS PARCIALMENTE, CON CARACTERES GANGLIONARES, EN AMBAS REGIONES PECTOAXILARES.-
CONCLUSIÓN:
- IMAGEN NODULAR DE NATURALEZA A DETERMINAR EN MAMA DERECHA.-
- CALCIFICACIONES CON CARACTERES BENIGNOS EN AMBAS MAMAS.-
- BI-RADS 0 (Según la ACR).
RECOMENDACIONES:
- SE SUGIERE ECOGRAFÍA MAMARIA PARA POSTERIOR RECATEGORIZACIÓN.-